Edad: 41 años
Motivo del estudio: Control
Historia familiar: No
Tratamiento hormonal: No
Última menstruación: este mes
Número de hijos: 1
MAMOGRAFÍA DIGITAL BILATERAL CRÁNEO-CAUDAL Y MEDIO LATERAL OBLÍCUAS
NO SE OBSERVAN ALTERACIONES CUTÁNEAS NI DEL MAMELÓN.
LAS MAMAS ESTÁN COMPUESTAS POR SECTORES DISPERSOS DE DENSIDAD FIBROGLANDULAR (MAMAS TIPO B).
EN EL CSE, PLANO POSTERIOR DE LA MAMA DERECHA, SE VISUALIZAN DOS IMÁGENES NODULARES OVALADAS, ISODENSAS, CIRCUNSCRITAS, DE 5 Y 6 MM DE DIÁMETRO MAYOR, CON CARACTERES DE GANGLIOS LINFÁTICOS INTRAMAMARIOS.
NO SE OBSERVAN CALCIFICACIONES SOSPECHOSAS.
SE EVIDENCIAN CALCIFICACIONES ANULARES Y PUNTIFORMES AISLADAS EN AMBAS MAMAS.
IMÁGENES NODULARES CON CARACTERES GANGLIONARES EN AMBAS REGIONES PECTOAXILARES.
SIN CAMBIOS SIGNIFICATIVOS CON RESPECTO A MAMOGRAFÍA ANTERIOR REALIZADA EN FECHA 28-01-21 EN ESTE MISMO SERVICIO.
CONCLUSIÓN:
- IMÁGENES NODULARES CON CARACTERES DE GLI EN MAMA DERECHA.
- CALCIFICACIONES CON CARACTERES BENIGNOS EN AMBAS MAMAS.
- BI-RADS 2 (Según la ACR).
RECOMENDACIONES:
- SE SUGIERE CORRELACIÓN CON ECOGRAFÍA MAMARIA Y CONTROL MAMOGRÁFICO ANUAL.